EDAD: 64 años
MOTIVO: Primer control mamográfico
HISTORIA FAMILIAR: No
TERAPIA HORMONAL: No
FUM: hace 16 años
NÚMERO DE HIJOS: 1
MAMOGRAFÍA DIGITALIZADA BILATERAL CRÁNEO-CAUDAL Y MEDIO LATERAL OBLÍCUAS
No se observan alteraciones cutáneas ni del pezón.
Las mamas están compuestas por sectores dispersos de densidad fibroglandular, observándose mayor confluencia estromal en ambas regiones retroareolares (tipo b).
No se observan calcificaciones sospechosas.
Se visualizan calcificaciones vasculares incipientes y redondeadas aisladas en ambas mamas y una calcificación anular en la mama derecha.
Imágenes nodulares con caracteres ganglionares en ambas regiones pectoaxilares.
CONCLUSIÓN:
- Calcificaciones con caracteres benignos en ambas mamas.
- Bi-rads 2 (según la ACR).
RECOMENDACIONES:
- Se sugiere control mamográfico anual.